Edad: 65 años
Motivo del estudio: Control
Antecedentes familiares: No
Tratamiento hormonal: No
FUM: hace 12 años
Hijos: 3

MAMOGRAFÍA DIGITALIZADA BILATERAL CRÁNEO-CAUDAL Y MEDIO LATERAL OBLÍCUAS
No se observan alteraciones cutáneas ni del pezón.
Las mamas están compuestas por sectores dispersos de densidad fibroglandular (ACR tipo b).
No se visualizan calcificaciones sospechosas.
Se evidencian calcificaciones vasculares en ambas mamas.
Imágenes nodulares visualizados parcialmente, con caracteres ganglionares, en ambas regiones pectoaxilares.
Sin cambios significativos con respecto a mamografías anteriores.
CONCLUSIÓN:
- Calcificaciones con caracteres benignos en ambas mamas.
- BI-RADS ® 2 (según la ACR).
RECOMENDACIONES:
- Se sugiere control anual.